Edad: 34 años
Motivo: Control
Historia familiar: No
Tratamiento hormonal: No
Última menstruación: este mes
Hijos: 1

MAMOGRAFÍA DIGITALIZADA BILATERAL CRÁNEO-CAUDAL Y MEDIO LATERAL OBLÍCUAS
No se observan alteraciones cutáneas ni del pezón.
Las mamas están compuestas por sectores dispersos de densidad fibroglandular (ACR tipo b).
En el CSE, plano posterior de la mama derecha, impresiona un área de asimetría focal, la cual podría corresponder a una superposición estromal y requerirá de evaluación complementaria.
No se visualizan calcificaciones sospechosas.
Imágenes nodulares con caracteres ganglionares en ambas regiones pectoaxilares.
CONCLUSIÓN:
- Área de asimetría focal en la mama derecha.
- BI-RADS ® 0 (según la ACR).
RECOMENDACIONES:
- Se sugiere ecografía mamaria para posterior recategorización y controles según criterio del médico tratante.